Edad: 84 años
Motivo: Control
Historia familiar: Abuela(s)
Terapia hormonal: T4
FUM: hace 39 años
Hijos: 2

MAMOGRAFÍA DIGITALIZADA BILATERAL CRÁNEO-CAUDAL Y MEDIO LATERAL OBLÍCUAS
NO SE OBSERVAN ALTERACIONES CUTÁNEAS NI DEL PEZÓN.
LAS MAMAS ESTÁN COMPUESTAS POR SECTORES DISPERSOS DE DENSIDAD FIBROGLANDULAR, OBSERVÁNDOSE MAYOR CONFLUENCIA ESTROMAL EN AMBAS REGIONES RETROAREOLARES (MAMAS TIPO B).
NO SE OBSERVAN CALCIFICACIONES SOSPECHOSAS.
SE VISUALIZAN CALCIFICACIONES VASCULARES Y REDONDEADAS DIFUSAS EN AMBAS MAMAS Y GROSERAS EN LA MAMA DERECHA.
LAS REGIONES PECTOAXILARES ABARCADAS SE PRESENTAN LIBRES.
CONCLUSIÓN:
- CALCIFICACIONES CON CARACTERES BENIGNOS EN AMBAS MAMAS.
- BI-RADS 2 (Según la ACR).
RECOMENDACIONES:
- SE SUGIERE CONTROLES SEGÚN CRITERIO DEL MÉDICO TRATANTE.